Edad: 65 años
Indicación: Mastalgia derecha
Antecedentes familiares: No
Terapia hormonal: No
Última menstruación: hace 16 años
Número de hijos: 1
MAMOGRAFÍA DIGITALIZADA BILATERAL CRÁNEO-CAUDAL Y MEDIO LATERAL OBLÍCUAS
No se observan alteraciones cutáneas ni del pezón.
Las mamas están compuestas por sectores dispersos de densidad fibroglandular (ACR tipo b).
Se evidencian calcificaciones vasculares incipientes, anulares y puntiformes aisladas en ambas mamas.
No se visualizan calcificaciones sospechosas de malignidad.
Las regiones pectoaxilares abarcadas se presentan libres.
No se cuenta con estudios previos para informe comparativo.
CONCLUSIÓN Y VALORACIÓN:
- Calcificaciones con caracteres benignos en ambas mamas.
- BI-RADS ® 2 (según la ACR).
RECOMENDACIONES:
- Se sugiere control anual.